EDAD: 49 años
MOTIVO DEL ESTUDIO: Cancer de mama derecha, operada en el 2022, en tto. con hormonoterapia
HISTORIA FAMILIAR: Madre
TRATAMIENTO HORMONAL: Tamoxifeno
FUM: hace 2 meses
HIJOS: 2
MAMOGRAFÍA DIGITALIZADA BILATERAL CRÁNEO-CAUDAL Y MEDIO LATERAL OBLÍCUAS
Las mamas se presentan heterogéneamente densas que podría ocultar algunos nódulos pequeños (ACR tipo c).
Mama derecha con engrosamiento cutáneo y trabecular difuso, en probable relación a edema.
No se visualizan calcificaciones sospechosas de malignidad.
Imágenes nodulares con caracteres ganglionares en ambas regiones pectoaxilares.
Región pectoaxilar derecha ligeramente prominente, a expensas de tejido adiposo.
No se cuenta con mamografía previa para informe comparativo.
CONCLUSIÓN Y VALORACIÓN:
- Mamas con áreas densas.
- Probable proceso inflamatorio de la mama derecha.
- BI-RADS ® 0 (según la ACR).
RECOMENDACIONES:
Se sugiere correlación con ecografía mamaria actualizada para posterior recategorización.